Edad: 61 años
Motivo: Primer control mamográfico
Antecedentes familiares: No
Tratamiento hormonal: No
Última menstruación: hace 21 años
Número de hijos: 3
MAMOGRAFÍA DIGITALIZADA BILATERAL CRÁNEO-CAUDAL Y MEDIO LATERAL OBLÍCUAS
No se observan alteraciones cutáneas ni del pezón.
Las mamas están compuestas por tejido adiposo casi en su totalidad (mamas tipo a).
No se observan calcificaciones sospechosas.
Se evidencian calcificaciones vasculares incipientes y redondeadas aisladas en ambas mamas.
Las regiones pectoaxilares abarcadas se presentan libres.
CONCLUSIÓN:
- Calcificaciones con caracteres benignos en ambas mamas.
- Bi-rads 2 (según la ACR).
RECOMENDACIONES:
- Se sugiere control mamográfico anual.